Edad: 63 años
Motivo del estudio: Control
Historia familiar: No
Tratamiento hormonal: No
FUM: hace 11 años
Número de hijos: 4
MAMOGRAFÍA DIGITALIZADA BILATERAL CRÁNEO-CAUDAL Y MEDIO LATERAL OBLÍCUAS
No se observan alteraciones cutáneas ni del pezón.
Las mamas se presentan heterogéneamente densas que podría ocultar algunos nódulos pequeños (ACR tipo c).
En ambas mamas impresionan algunas opacidades nodulares ovaladas, isodensas y de márgenes oscurecidos, que miden entre 3 y 6 mm de diámetro mayor, sin cambios significativos en relación a mamografía anterior.
En la región retroareolar de la mama izquierda, se observa una calcificación grosera, en “palomita de maíz”, compatible con fibroadenoma involutivo calcificado.
Se evidencian calcificaciones vasculares incipientes y redondeadas aisladas en ambas mamas.
No se visualizan calcificaciones sospechosas de malignidad.
Imágenes nodulares con caracteres ganglionares, en ambas regiones pectoaxilares.
IMPRESIÓN DIAGNÓSTICA Y VALORACIÓN:
- Mamas con áreas densas.
- Opacidades nodulares, de aspecto benigno, en ambas mamas.
- Calcificaciones con caracteres benignos en ambas mamas.
- BI-RADS ® 2 (según la ACR).
RECOMENDACIONES:
- Se sugiere correlación con ecografía mamaria y control mamográfico anual.